EDAD: 87 años
MOTIVO: Control
ANTECEDENTES FAMILIARES: No
TERAPIA HORMONAL: No
FUM: hace 42 años
NÚMERO DE HIJOS: 1
MAMOGRAFÍA DIGITALIZADA BILATERAL CRÁNEO-CAUDAL Y MEDIO LATERAL OBLÍCUAS
No se observan alteraciones cutáneas ni del pezón.
Las mamas están compuestas por sectores dispersos de densidad fibroglandular (mamas tipo b).
No se observan calcificaciones sospechosas.
Se visualizan calcificaciones vasculares y anulares en ambas mamas.
Imágenes nodulares con caracteres ganglionares, en la región pectoaxilar derecha.
CONCLUSIÓN:
- Calcificaciones con caracteres benignos en ambas mamas.
- Bi-rads 2 (según la ACR).
RECOMENDACIONES:
- Se sugiere controles según criterio del médico tratante.